Edad: 43 años
Motivo del estudio: Control
Historia familiar: Madre
Tratamiento hormonal: T4
Última menstruación: el mes pasado
Hijos: 0

MAMOGRAFÍA DIGITALIZADA BILATERAL CRÁNEO-CAUDAL Y MEDIO LATERAL OBLÍCUAS
NO SE OBSERVAN ALTERACIONES CUTÁNEAS NI DEL PEZÓN.
LAS MAMAS ESTÁN COMPUESTAS POR SECTORES DISPERSOS DE DENSIDAD FIBROGLANDULAR (MAMAS TIPO B).
NO SE OBSERVAN CALCIFICACIONES SOSPECHOSAS.
IMÁGENES NODULARES CON CARACTERES GANGLIONARES EN AMBAS REGIONES PECTOAXILARES.
SIN CAMBIOS SIGNIFICATIVOS CON RESPECTO A MAMOGRAFÍA ANTERIOR REALIZADA EL 17-12-20.
ECOGRAFÍA MAMARIA DEL 19-08-21 INFORMA ESTUDIO DENTRO DE LA NORMALIDAD.
CONCLUSIÓN:
- MAMOGRAFÍA DENTRO DE LOS PARÁMETROS NORMALES PARA LA EDAD DE LA PACIENTE.
- BI-RADS 1 (Según la ACR).
RECOMENDACIONES:
- SE SUGIERE CONTROL MAMOGRÁFICO ANUAL.